Edad: 61 años
Indicación: Control
Antecedentes familiares: No
Tratamiento hormonal: No
FUM: hace 14 años
Hijos: 3
MAMOGRAFÍA DIGITALIZADA BILATERAL CRÁNEO-CAUDAL Y MEDIO LATERAL OBLÍCUAS
No se observan alteraciones cutáneas ni del pezón.
Las mamas están compuestas por tejido adiposo casi en su totalidad (ACR tipo a).
En la unión de cuadrantes superiores, plano medio de la mama derecha, se visualiza una pequeña imagen nodular ovalada, isodensa, circunscripta, de 4 mm de diámetro mayor, con caracteres de ganglio linfático intramamario.
Se evidencian calcificaciones vasculares incipientes en ambas mamas y dos calcificaciones anulares, una en cada mama.
No se visualizan calcificaciones sospechosas de malignidad.
Imágenes nodulares con caracteres ganglionares, en ambas regiones pectoaxilares.
No se cuenta con estudios previos para informe comparativo.
CONCLUSIÓN Y VALORACIÓN:
- Imagen nodular con carácter de GLI en mama derecha.
- Calcificaciones con caracteres benignos en ambas mamas.
- BI-RADS ® 2 (según la ACR).
RECOMENDACIONES:
- Se sugiere control mamográfico anual.